Edad: 54 años
Motivo del estudio: Control
Historia familiar: No
Tratamiento hormonal: No
FUM: hace 9 años
Número de hijos: 6

MAMOGRAFÍA DIGITALIZADA BILATERAL CRÁNEO-CAUDAL Y MEDIO LATERAL OBLÍCUAS
No se observan alteraciones cutáneas ni del pezón.
Las mamas están compuestas por tejido adiposo casi en su totalidad (ACR tipo a).
En el CSE, plano medio de la mama izquierda, se visualiza una pequeña imagen nodular ovalada, isodensa, circunscripta, de 5 mm de diámetro mayor, con caracteres de ganglio linfático intramamario.
No se observan calcificaciones sospechosas de malignidad.
Se evidencian calcificaciones vasculares incipientes y puntiformes aisladas en ambas mamas.
Imágenes nodulares con caracteres ganglionares, en ambas regiones pectoaxilares.
Regiones pectoaxilares prominentes, a expensas de tejido adiposo.
No se cuenta con estudios previos para informe comparativo.
CONCLUSIÓN:
- Imagen nodular con carácter de GLI en mama izquierda.
- Calcificaciones con caracteres benignos en ambas mamas.
- BI-RADS ® 2 (según la ACR).
RECOMENDACIONES:
- Se sugiere control mamográfico anual.